Edad: 59 años
Motivo del estudio: Control
Antecedentes familiares: No
Tratamiento hormonal: T4
FUM: hace 19 años
Número de hijos: 2
MAMOGRAFÍA DIGITAL BILATERAL CRÁNEO-CAUDAL Y MEDIO LATERAL OBLÍCUAS
NO SE OBSERVAN ALTERACIONES CUTÁNEAS NI DEL MAMELÓN.
LAS MAMAS ESTÁN COMPUESTAS POR SECTORES DISPERSOS DE DENSIDAD FIBROGLANDULAR (MAMAS TIPO B).
NO SE OBSERVAN CALCIFICACIONES SOSPECHOSAS.
SE VISUALIZAN CALCIFICACIONES PUNTIFORMES AISLADAS EN AMBAS MAMAS.
IMÁGENES NODULARES CON CARACTERES GANGLIONARES EN AMBAS REGIONES PECTOAXILARES.
CONCLUSIÓN:
- CALCIFICACIONES CON CARACTERES BENIGNOS EN AMBAS MAMAS.
- BI-RADS 2 (Según la ACR).
RECOMENDACIONES:
- SE SUGIERE CORRELACIÓN CON ECOGRAFÍA MAMARIA Y CONTROL MAMOGRÁFICO ANUAL.